Edad: 35 años
Indicación: Primer control mamográfico
Historia familiar: Prima(s)
Tratamiento hormonal: No
FUM: este mes
Número de hijos: 1

MAMOGRAFÍA DIGITAL BILATERAL CRÁNEO-CAUDAL Y MEDIO LATERAL OBLÍCUAS
NO SE OBSERVAN ALTERACIONES CUTÁNEAS NI DEL MAMELÓN.
LAS MAMAS SE PRESENTAN HETEROGÉNEAMENTE DENSAS QUE PODRÍA OCULTAR ALGUNOS NÓDULOS PEQUEÑOS (MAMAS TIPO C).
EN AMBAS MAMAS SE VISUALIZAN ALGUNAS IMÁGENES NODULARES OVALADAS, ISODENSAS Y DE MÁRGENES OSCURECIDOS, QUE MIDEN ENTRE 4 Y 12 MM DIÁMETRO MAYOR, LAS CUALES REQUERIRÁN DE EVALUACIÓN ECOGRÁFICA.
NO SE OBSERVAN CALCIFICACIONES SOSPECHOSAS.
IMÁGENES NODULARES CON CARACTERES GANGLIONARES EN AMBAS REGIONES PECTOAXILARES.
CONCLUSIÓN:
- MAMAS CON ÁREAS DENSAS.
- IMÁGENES NODULARES DE NATURALEZA A DETERMINAR EN AMBAS MAMAS.
- BI-RADS 0 (Según la ACR). Requerirá de estudio complementario.
RECOMENDACIONES:
- SE SUGIERE ECOGRAFÍA MAMARIA PARA POSTERIOR RECATEGORIZACIÓN.